Edad: 50 años
Indicación: PO de Tu Phyllodes en mama izquierda hace 7 años
Historia familiar: No
Terapia hormonal: No
FUM: el mes pasado
Hijos: 2

MAMOGRAFÍA DIGITALIZADA BILATERAL CRÁNEO-CAUDAL Y MEDIO LATERAL OBLÍCUAS
Las mamas se presentan heterogéneamente densas que podría ocultar algunos nódulos pequeños (ACR tipo c).
En el CSE de la mama izquierda, se observa retracción y engrosamiento cutáneo, con ligera distorsión de la arquitectura parenquimatosa, a correlacionar con antecedente quirúrgico.
En ambas mamas impresionan algunas opacidades nodulares ovaladas, isodensas y de márgenes oscurecidos, que miden entre 3 y 6 mm de diámetro mayor, ya descritas en mamografía anterior.
No se visualizan calcificaciones sospechosas de malignidad.
Imagen nodular con carácter ganglionar, en la región pectoaxilar izquierda.
CONCLUSIÓN Y VALORACIÓN:
- Mamas con áreas densas.
- Área de distorsión parenquimatosa en mama izquierda, en probable relación a cambios posquirúrgicos.
- Opacidades nodulares en ambas mamas, las cuales, según ultima ecografía mamaria con la que contamos, corresponderías a formaciones quísticas.
- BI-RADS ® 2 (según la ACR).
RECOMENDACIONES:
- Se sugiere correlación con ecografía mamaria actualizada y control mamográfico anual.